EDAD: 46 años
MOTIVO: Control
HISTORIA FAMILIAR: Prima(s)
TRATAMIENTO HORMONAL: No
FUM: hace 2 meses
HIJOS: 2
MAMOGRAFÍA DIGITALIZADA BILATERAL CRÁNEO-CAUDAL Y MEDIO LATERAL OBLÍCUAS
No se observan alteraciones cutáneas ni del pezón.
Las mamas están compuestas por sectores dispersos de densidad fibroglandular (mamas tipo b).
En la incidencia MLO, región superior, plano anterior de la mama izquierda, se visualiza un área de asimetría, de aspecto nodular, de 6 mm de diámetro, la cual requerirá de evaluación complementaria.
No se observan calcificaciones sospechosas.
Imágenes nodulares con caracteres ganglionares en ambas regiones pectoaxilares, la del lado derecho parcialmente visualizada.
CONCLUSIÓN:
- Área de asimetría, de aspecto nodular, en la mama izquierda.
- Bi-rads 0 (según la ACR). Requerirá de estudio complementario.
RECOMENDACIONES:
- Se sugiere ecografía mamaria para posterior recategorización.